Edad: 40 años
Motivo: Implante mamario
Antecedentes familiares: No
Tratamiento hormonal: No
Última menstruación: este mes
Número de hijos: 0

MAMOGRAFÍA DIGITAL BILATERAL CRÁNEO-CAUDAL Y MEDIO LATERAL OBLÍCUAS
Mamas con prótesis de ubicación retropectoral.
Las mamas son muy densas, lo que disminuye la sensibilidad mamográfica (tipo d).
Los implantes se presentan íntegros, sin deformaciones ni desplazamientos.
No se evidencian calcificaciones sospechosas.
Imágenes nodulares con caracteres ganglionares en ambas regiones pectoaxilares.
CONCLUSIÓN:
-   MAMAS CON PROTESIS.
-   MAMAS DENSAS.
-  BI-RADS 2 (Según la ACR).
RECOMENDACIONES:
- SE SUGIERE CORRELACIÓN CON ECOGRAFÍA MAMARIA DEBIDO AL PATRÓN MAMOGRÁFICO Y CONTROLES SEGÚN CRITERIO DEL MÉDICO TRATANTE.